Edad: 70 años
Indicación: Control
Historia familiar: No
Tratamiento hormonal: No
FUM: hace 15 años
Hijos: 3
MAMOGRAFÍA DIGITALIZADA BILATERAL CRÁNEO-CAUDAL Y MEDIO LATERAL OBLÍCUAS
No se observan alteraciones cutáneas ni del pezón.
Las mamas se presentan heterogéneamente densas que podrían ocultar algunos nódulos pequeños (ACR tipo c).
Se visualizan calcificaciones puntiformes difusas en ambas mamas y anulares aisladas en la mama derecha.
Imágenes nodulares con caracteres ganglionares en ambas regiones pectoaxilares.
Sin cambios significativos con respecto a mamografía anterior.
CONCLUSIÓN Y VALORACIÓN:
- Mamas con áreas densas.
- Calcificaciones difusas en ambas mamas.
- BI-RADS ® 2 (según la ACR).
RECOMENDACIONES:
- Se sugiere correlación con ecografía mamaria debido al patrón mamográfico y control mamográfico anual.